Edad: 53 años
Indicación: Control
Antecedentes familiares: No
Terapia hormonal: No
FUM: hace 6 años
Número de hijos: 2
MAMOGRAFÍA DIGITAL BILATERAL CRÁNEO-CAUDAL Y MEDIO LATERAL OBLÍCUAS
NO SE OBSERVAN ALTERACIONES CUTÁNEAS NI DEL MAMELÓN.
LAS MAMAS ESTÁN COMPUESTAS POR SECTORES DISPERSOS DE DENSIDAD FIBROGLANDULAR (MAMAS TIPO B).
EN LA UNIÓN DE CUADRANTES EXTERNOS, PLANO MEDIO DE LA MAMA IZQUIERDA, SE VISUALIZA UNA IMAGEN NODULAR OVALADA, ISODENSA, CIRCUNSCRITA, DE 5 MM DE DIÁMETRO MAYOR.
NO SE OBSERVAN CALCIFICACIONES SOSPECHOSAS.
SE EVIDENCIAN CALCIFICACIONES PUNTIFORMES AISLADAS EN AMBAS MAMAS.
IMAGEN NODULAR CON CARÁCTER GANGLIONAR EN LA REGIÓN PECTOAXILAR DERECHA.
CONCLUSIÓN:
- IMAGEN NODULAR DE NATURALEZA A DETERMINAR EN MAMA IZQUIERDA.
- CALCIFICACIONES CON CARACTERES BENIGNOS EN AMBAS MAMAS.
- BI-RADS 0 (Según la ACR). Requerirá de estudio complementario.
RECOMENDACIONES:
- SE SUGIERE ECOGRAFÍA MAMARIA PARA POSTERIOR RECATEGORIZACIÓN.-